Edad: 50 años
Indicación: Control
Antecedentes familiares: No
Tratamiento hormonal: No
FUM: el mes pasado
Número de hijos: 2

MAMOGRAFÍA DIGITALIZADA BILATERAL CRÁNEO-CAUDAL Y MEDIO LATERAL OBLÍCUAS
No se observan alteraciones cutáneas ni del pezón.
Las mamas están compuestas por sectores dispersos de densidad fibroglandular (ACR tipo b).
En ambas mamas impresionan algunas áreas de asimetrías, de aspecto nodular, ya delimitadas en mamografía anterior, y las cuales requerirán de evaluación ecográfica complementaria.
No se visualizan calcificaciones sospechosas de malignidad.
Imágenes nodulares con caracteres ganglionares en ambas regiones pectoaxilares, algunos parcialmente visualizados.
CONCLUSIÓN Y VALORACIÓN:
- Áreas de asimetrías de aspecto nodular en ambas mamas.
- BI-RADS ® 0 (según la ACR).
RECOMENDACIONES:
- Se sugiere correlación con ecografía mamaria para posterior recategorización.